Edad: 40 años
Motivo: Nódulo palpable en mama derecha
Historia familiar: No
Terapia hormonal: No
FUM: este mes
Número de hijos: 1

MAMOGRAFÍA DIGITALIZADA BILATERAL CRÁNEO-CAUDAL Y MEDIO LATERAL OBLÍCUAS
No se observan alteraciones cutáneas ni del pezón.
Las mamas son muy densas, lo que disminuye la sensibilidad mamográfica (ACR tipo d).
No se observan calcificaciones sospechosas de malignidad.
Se evidencian calcificaciones puntiformes aisladas en ambas mamas.
Imágenes nodulares con caracteres ganglionares, en ambas regiones pectoaxilares.
CONCLUSIÓN:
- Mamas densas.
- Calcificaciones con caracteres benignos en ambas mamas.
Ecografía mamaria anterior informa quistes simples en ambas mamas.
- BI-RADS ® 2 (según la ACR).
RECOMENDACIONES:
- Se sugiere correlación con ecografía mamaria actualizadas y controles según criterio del médico tratante.